Edad: 46 años
Motivo del estudio: Control
Antecedentes familiares: No
Terapia hormonal: No
Última menstruación: hace 1 año
Hijos: 2
MAMOGRAFÍA DIGITAL BILATERAL CRÁNEO-CAUDAL Y MEDIO LATERAL OBLÍCUAS
NO SE OBSERVAN ALTERACIONES CUTÁNEAS NI DEL MAMELÓN.
LAS MAMAS SON MUY DENSAS, LO QUE DISMINUYE LA SENSIBILIDAD MAMOGRÁFICA Y CON PATRÓN MICRONODULAR (MAMAS TIPO D).
EN EL CSE, PLANO POSTERIOR DE LA MAMA DERECHA, SE OBSERVA UN ÁREA DE ASIMETRÍA FOCAL, LA CUAL PODRÍA CORRESPONDER A UNA SUPERPOSICIÓN ESTROMAL Y REQUERIRÁ DE ESTUDIO COMPLEMENTARIO.
NO SE OBSERVAN CALCIFICACIONES SOSPECHOSAS.
SE EVIDENCIAN CALCIFICACIONES PUNTIFORMES AISLADAS EN AMBAS MAMAS.
IMÁGENES NODULARES CON CARACTERES GANGLIONARES DE ASPECTO HABITUAL, EN AMBAS REGIONES PECTOAXILARES.
CONCLUSIÓN:
- MAMAS DENSAS Y CON PATRÓN MICRONODULAR.-
- ÁREA DE DENSIDAD FOCAL ASIMÉTRICA EN MAMA DERECHA.-
- CALCIFICACIONES CON CARACTERES BENIGNOS EN AMBAS MAMAS.-
- BI-RADS 0 (Según la ACR).
RECOMENDACIONES:
- SE SUGIERE ECOGRAFÍA MAMARIA PARA POSTERIOR RECATEGORIZACIÓN.